Edad: 59 años
Indicación: Primer control mamográfico
Historia familiar: No
Tratamiento hormonal: No
Última menstruación: hace 11 años
Hijos: 2
MAMOGRAFÍA DIGITAL BILATERAL CRÁNEO-CAUDAL Y MEDIO LATERAL OBLÍCUAS
No se observan alteraciones cutáneas ni del pezón.
Las mamas están compuestas por sectores dispersos de densidad fibroglandular (ACR tipo b).
No se logra apreciar asimetrías ni distorsión de la arquitectura parenquimatosa.
No se visualizan calcificaciones sospechosas de malignidad.
Se evidencian calcificaciones puntiformes aisladas en ambas mamas.
Imágenes nodulares con caracteres ganglionares, en la región pectoaxilar derecha.
No se cuenta con estudios anteriores para informe comparativo.
IMPRESIÓN DIAGNÓSTICA Y VALORACIÓN:
- Calcificaciones con caracteres benignos en ambas mamas.
- BI-RADS ® 2 (según la ACR).
RECOMENDACIONES:
- Se sugiere control anual.